Edad: 45 años
Motivo: Control
Historia familiar: No
Terapia hormonal: ACO
FUM: el mes pasado
Hijos: 2

MAMOGRAFÍA DIGITALIZADA BILATERAL CRÁNEO-CAUDAL Y MEDIO LATERAL OBLÍCUAS
No se observan alteraciones cutáneas ni del pezón.
Las mamas están compuestas por sectores dispersos de densidad fibroglandular (ACR tipo b).
No se visualizan calcificaciones sospechosas de malignidad.
Se evidencian calcificaciones vasculares incipientes y puntiformes aisladas en ambas mamas.
Imagen nodular con carácter ganglionar, en la región pectoaxilar derecha.
Sin cambios significativos con respecto a mamografía anterior.
CONCLUSIÓN:
- Calcificaciones con caracteres benignos en ambas mamas.
- BI-RADS ® 2 (según la ACR).
RECOMENDACIONES:
- Se sugiere control mamográfico anual.